Edad: 46 años
Motivo del estudio: Primer control mamográfico
Antecedentes familiares: Abuela(s)
Tratamiento hormonal: No
Última menstruación: este mes
Número de hijos: 1
MAMOGRAFÍA DIGITALIZADA BILATERAL CRÁNEO-CAUDAL Y MEDIO LATERAL OBLÍCUAS
No se observan alteraciones cutáneas ni del pezón.
Las mamas están compuestas por tejido adiposo casi en su totalidad (ACR tipo a).
En ambas mamas, se visualizan al menos dos opacidades nodulares ovaladas, isodensas, circunscritas, una en el CSE, plano posterior de la mama derecha, de 5 mm y la otra, en la unión de cuadrantes externos, plano medio de la mama izquierda, de 6 mm de diámetro mayor (¿ganglios linfáticos intramamarios?).
Se evidencian calcificaciones redondeadas aisladas en ambas mamas.
No se visualizan calcificaciones sospechosas de malignidad.
Imágenes nodulares con caracteres ganglionares en ambas regiones pectoaxilares.
No se cuenta con estudios previos para informe comparativo.
CONCLUSIÓN:
- Opacidades nodulares de naturaleza a determinar en ambas mamas.
- Calcificaciones con caracteres benignos en ambas mamas.
- BI-RADS ® 0 (según la ACR). Requerirá de estudio complementario.
RECOMENDACIONES:
- Se sugiere ecografía mamaria para posterior recategorización.